Edad: 65 años
Indicación: Control
Historia familiar: Hermana(s)
Terapia hormonal: No
FUM: hace 13 años
Hijos: 6

MAMOGRAFÍA DIGITALIZADA BILATERAL CRÁNEO-CAUDAL Y MEDIO LATERAL OBLÍCUAS
No se observan alteraciones cutáneas ni del pezón.
Las mamas están compuestas por sectores dispersos de densidad fibroglandular (ACR tipo b).
En ambas mamas impresionan algunas opacidades nodulares ovaladas, isodensas, circunscritas, que miden entre 4 y 6 mm de diámetro mayor.
No se visualizan calcificaciones sospechosas de malignidad.
Se evidencian calcificaciones vasculares incipientes en ambas mamas.
Imágenes nodulares con caracteres ganglionares en ambas regiones pectoaxilares.
No se cuenta con estudios previos para informe comparativo.
CONCLUSIÓN:
- Opacidades nodulares de naturaleza a determinar en ambas mamas.
- Calcificaciones con caracteres benignos en ambas mamas.
- BI-RADS ® 0 (según la ACR).
RECOMENDACIONES:
- Se sugiere ecografía mamaria para posterior recategorización.